Edad: 52 años
Motivo del estudio: Control
Historia familiar: No
Terapia hormonal: No
Última menstruación: hace 7 años
Número de hijos: 6
MAMOGRAFÍA DIGITALIZADA BILATERAL CRÁNEO-CAUDAL Y MEDIO LATERAL OBLÍCUAS
Las mamas están compuestas por sectores dispersos de densidad fibroglandular (ACR tipo b).
En el CSE, plano medio de la mama izquierda, se observan al menos dos imágenes nodulares ovaladas, isodensas, circunscritas, de 4 y 5 mm de diámetro mayor (¿ganglios linfáticos intramamarios?).
Se evidencian calcificaciones vasculares incipientes en ambas mamas.
No se visualizan calcificaciones sospechosas de malignidad.
Imágenes nodulares con caracteres ganglionares en ambas regiones pectoaxilares.
No se cuenta con estudios anteriores para informe comparativo.
CONCLUSIÓN Y VALORACIÓN:
- Imágenes nodulares de naturaleza a determinar en la mama izquierda.
- Calcificaciones con caracteres benignos en ambas mamas.
- BI-RADS ® 0 (según la ACR). Requerirá de estudio complementario.
RECOMENDACIONES:
- Se sugiere correlación con ecografía mamaria para posterior recategorización.